Edad: 45 años
Motivo: Control
Antecedentes familiares: No
Terapia hormonal: No
FUM: este mes
Hijos: 2
MAMOGRAFÍA DIGITALIZADA BILATERAL CRÁNEO-CAUDAL Y MEDIO LATERAL OBLÍCUAS
No se observan alteraciones cutáneas ni del pezón.
Las mamas se presentan heterogéneamente densas en ambas regiones retroareolares, que podría ocultar algunos nódulos pequeños, el resto de las dos mamas se compone de sectores dispersos de densidad fibroglandular (mamas tipo c).
En el CSE, plano posterior de la mama izquierda, se visualiza una imagen nodular ovalada, isodensa, circunscrita, de 8 mm de diámetro mayor, con caracteres de ganglio linfático intramamario.
No se observan calcificaciones sospechosas.
Se evidencian calcificaciones vasculares incipientes y puntiformes aisladas en ambas mamas.
Imágenes nodulares con caracteres ganglionares en ambas regiones pectoaxilares.
Sin cambios significativos con respecto a mamografía anterior.
CONCLUSIÓN:
- Mamas con áreas densas.
- Imagen nodular con carácter de GLI en la mama izquierda.
- Calcificaciones con caracteres benignos en ambas mamas.
- Bi-rads 2 (según la ACR).
RECOMENDACIONES:
- Se sugiere correlación con ecografía mamaria debido al patrón mamográfico.